Edad: 52 años
Indicación: Control
Historia familiar: No
Terapia hormonal: No
Última menstruación: hace 8 años
Hijos: 2

MAMOGRAFÍA DIGITALIZADA BILATERAL CRÁNEO-CAUDAL Y MEDIO LATERAL OBLÍCUAS
No se observan alteraciones cutáneas ni del pezón.
Las mamas están compuestas por sectores dispersos de densidad fibroglandular, observándose mayor confluencia estromal en ambas regiones retroareolares (ACR tipo b).
Se evidencian calcificaciones puntiformes aisladas en ambas mamas.
No se visualizan calcificaciones sospechosas de malignidad.
Imagen nodular visualizado parcialmente, con carácter ganglionar, en la región pectoaxilar derecha.
Sin cambios significativos con respecto a mamografía anterior.
CONCLUSIÓN Y VALORACIÓN:
- Calcificaciones con caracteres benignos en ambas mamas.
- BI-RADS ® 2 (según la ACR).
RECOMENDACIONES:
- Se sugiere correlación con ecografía mamaria y control mamográfico anual.